Edad: 58 años
Motivo: Control
Antecedentes familiares: No
Tratamiento hormonal: No
Última menstruación: hace 10 años
Hijos: 0

MAMOGRAFÍA DIGITALIZADA BILATERAL CRÁNEO-CAUDAL Y MEDIO LATERAL OBLÍCUAS
No se observan alteraciones cutáneas ni del pezón.
Las mamas están compuestas por tejido adiposo casi en su totalidad (ACR tipo a).
No se visualizan calcificaciones sospechosas de malignidad.
Se evidencian calcificaciones vasculares incipientes en ambas mamas.
Imágenes nodulares con caracteres ganglionares en ambas regiones pectoaxilares.
No se cuenta con estudios previos para informe comparativo.
CONCLUSIÓN Y VALORACIÓN:
- Calcificaciones con caracteres benignos en ambas mamas.
- BI-RADS ® 2 (según la ACR).
RECOMENDACIONES:
- Se sugiere control mamográfico anual.